Edad: 57 años
Motivo del estudio: Control
Historia familiar: Tía(s)
Terapia hormonal: No
Última menstruación: hace 11 años
Hijos: 3

MAMOGRAFÍA DIGITALIZADA BILATERAL CRÁNEO-CAUDAL Y MEDIO LATERAL OBLÍCUAS
No se observan alteraciones cutáneas ni del pezón.
Las mamas están compuestas por tejido adiposo casi en su totalidad (mamas tipo a).
En la incidencia MLO, región superior, plano posterior de la mama izquierda, se visualiza una imagen nodular ovalada, isodensa, circunscripta, de 5 mm de diámetro mayor, con caracteres de ganglio linfático intramamario.
No se observan calcificaciones sospechosas.
Imágenes nodulares con caracteres ganglionares, en ambas regiones pectoaxilares.
Sin cambios significativos con respecto a mamografía anterior.
CONCLUSIÓN:
- Imagen nodular con carácter de GLI en mama izquierda.
- Bi-rads 2 (según la ACR).
RECOMENDACIONES:
- Se sugiere control mamográfico anual.